EDAD: 44 años
INDICACIÓN: Control
HISTORIA FAMILIAR: Tía(s)
TERAPIA HORMONAL: ACO
ÚLTIMA MENSTRUACIÓN: este mes
HIJOS: 2

MAMOGRAFÍA DIGITALIZADA BILATERAL CRÁNEO-CAUDAL Y MEDIO LATERAL OBLÍCUAS
NO SE OBSERVAN ALTERACIONES CUTÁNEAS NI DEL PEZÓN.
LAS MAMAS SE PRESENTAN HETEROGÉNEAMENTE DENSAS QUE PODRÍA OCULTAR ALGUNOS NÓDULOS PEQUEÑOS (MAMAS TIPO C).
NO SE OBSERVAN CALCIFICACIONES SOSPECHOSAS.
IMAGEN NODULAR VISUALIZADO PARCIALMENTE, CON CARÁCTER GANGLIONAR, EN LA REGIÓN PECTOAXILAR DERECHA.
SIN CAMBIOS SIGNIFICATIVOS CON RESPECTO A MAMOGRAFÍA ANTERIOR.
CONCLUSIÓN:
- MAMAS CON ÁREAS DENSAS.
- BI-RADS 1 (Según la ACR).
RECOMENDACIONES:
- SE SUGIERE CORRELACIÓN CON ECOGRAFÍA MAMARIA DEBIDO AL PATRÓN MAMOGRÁFICO.